Edad: 55 años
Indicación: Paciente refiere nódulo mamario derecho
Historia familiar: No
Tratamiento hormonal: No
FUM: hace 2 años
Número de hijos: 3
MAMOGRAFÍA DIGITALIZADA BILATERAL CRÁNEO-CAUDAL Y MEDIO LATERAL OBLÍCUAS
No se observan alteraciones cutáneas ni del pezón.
Las mamas se presentan heterogéneamente densas y con patrón micronodular (ACR tipo c).
Se evidencian calcificaciones vasculares incipientes y redondeadas aisladas en ambas mamas.
No se visualizan calcificaciones sospechosas de malignidad.
Imágenes nodulares con caracteres ganglionares, en la región pectoaxilar derecha.
No se cuenta con estudios previos para informe comparativo.
IMPRESIÓN DIAGNÓSTICA Y VALORACIÓN:
- Mamas con áreas densas y patrón micronodular.
- Calcificaciones con caracteres benignos en ambas mamas.
- BI-RADS ® 2 (según la ACR).
RECOMENDACIONES:
- Se sugiere correlación con ecografía mamaria debido al patrón mamográfico y al antecedente de la paciente.